EDAD: 46 años
MOTIVO: Primer control mamográfico
HISTORIA FAMILIAR: Madre
TRATAMIENTO HORMONAL: No
FUM: este mes
NÚMERO DE HIJOS: 2

MAMOGRAFÍA DIGITALIZADA BILATERAL CRÁNEO-CAUDAL Y MEDIO LATERAL OBLÍCUAS
No se observan alteraciones cutáneas ni del pezón.
Las mamas están compuestas por tejido adiposo casi en su totalidad (ACR tipo a).
En la unión de cuadrantes, plano anterior-medio de la mama izquierda, llama la atención una imagen nodular ovalada, isodensa, circunscrita, de 16 mm de diámetro mayor. Adyacente a la misma, impresiona otra pequeña opacidad nodular ovalada, isodensa y de márgenes oscurecidos, de 5 mm de diámetro mayor.
No se visualizan calcificaciones sospechosas de malignidad.
Imágenes nodulares con caracteres ganglionares, en la región pectoaxilar izquierda.
No se cuenta con estudios previos para informe comparativo.
CONCLUSIÓN Y VALORACIÓN:
- Imágenes nodulares de naturaleza a determinar en la mama izquierda.
- BI-RADS ® 0 (según la ACR).
RECOMENDACIONES:
- Se sugiere ecografía mamaria para posterior recategorización.